Edad: 61 años
Indicación: Control
Antecedentes familiares: Prima(s)
Tratamiento hormonal: T4
Última menstruación: hace 9 años
MAMOGRAFÍA DIGITALIZADA BILATERAL CRÁNEO-CAUDAL Y MEDIO LATERAL OBLÍCUAS
No se observan alteraciones cutáneas ni del pezón.
Las mamas están compuestas por sectores dispersos de densidad fibroglandular (ACR tipo b).
No se visualizan calcificaciones sospechosas de malignidad.
Se evidencian calcificaciones vasculares incipientes en ambas mamas.
Las regiones pectoaxilares abarcadas se presentan libres.
En mamografía anterior se describe polimastia axilar bilateral.
CONCLUSIÓN:
- Calcificaciones con caracteres benignos en ambas mamas.
- BI-RADS ® 2 (según la ACR).
RECOMENDACIONES:
- Se sugiere control anual.